Edad: 57 años
Indicación: Control
Antecedentes familiares: No
Terapia hormonal: T4
FUM: hace 1 año

MAMOGRAFÍA DIGITALIZADA BILATERAL CRÁNEO-CAUDAL Y MEDIO LATERAL OBLÍCUAS
No se observan alteraciones cutáneas ni del pezón.
Las mamas están compuestas por sectores dispersos de densidad fibroglandular (ACR tipo b).
Se evidencian calcificaciones vasculares incipientes en ambas mamas.
No se visualizan calcificaciones sospechosas de malignidad.
Imágenes nodulares con caracteres ganglionares en ambas regiones pectoaxilares.
En ambas regiones pectoaxilares impresiona estroma mamario, compatible con mama supernumeraria Tipo IV (clasificación de Kajava).
Sin cambios significativos con respecto a mamografía anterior.
CONCLUSIÓN:
- Calcificaciones con caracteres benignos en ambas mamas.
- Imagen sugerente de mama axilar bilateral.
- BI-RADS ® 2 (según la ACR).
RECOMENDACIONES:
- Se sugiere correlación con ecografía mamaria y control mamográfico anual.